Edad: 59 años
Motivo del estudio: Control
Historia familiar: Tía(s)
Tratamiento hormonal: No
FUM: hace 10 años
Número de hijos: 1

MAMOGRAFÍA DIGITALIZADA BILATERAL CRÁNEO-CAUDAL Y MEDIO LATERAL OBLÍCUAS
NO SE OBSERVAN ALTERACIONES CUTÁNEAS NI DEL PEZÓN.
LAS MAMAS SE PRESENTAN HETEROGÉNEAMENTE DENSAS QUE PODRÍA OCULTAR ALGUNOS NÓDULOS PEQUEÑOS (MAMAS TIPO C).
NO SE OBSERVAN CALCIFICACIONES SOSPECHOSAS.
SE VISUALIZAN CALCIFICACIONES VASCULARES INCIPIENTES Y PUNTIFORMES AISLADAS EN AMBAS MAMAS.
LAS REGIONES PECTOAXILARES ABARCADAS SE PRESENTAN LIBRES.
SIN CAMBIOS SIGNIFICATIVOS CON RESPECTO A MAMOGRAFÍA ANTERIOR.
ECOGRAFÍA MAMARIA PREVIA INFORMA MAMAS SONOGRÁFICAMENTE NORMALES.
CONCLUSIÓN:
- MAMAS CON ÁREAS DENSAS.
- CALCIFICACIONES CON CARACTERES BENIGNOS EN AMBAS MAMAS.
- BI-RADS 2 (Según la ACR).
RECOMENDACIONES:
- SE SUGIERE CORRELACIÓN CON ECOGRAFÍA MAMARIA ACTUALIZADA DEBIDO AL PATRÓN MAMOGRÁFICO Y CONTROL MAMOGRÁFICO ANUAL.